Edad: 49 años
Motivo del estudio: Primer control mamográfico
Antecedentes familiares: No
Terapia hormonal: No
Última menstruación: hace 2 meses
Hijos: 1
MAMOGRAFÍA DIGITALIZADA BILATERAL CRÁNEO-CAUDAL Y MEDIO LATERAL OBLÍCUAS
No se observan alteraciones cutáneas ni del pezón.
Las mamas están compuestas por sectores dispersos de densidad fibroglandular (ACR tipo b).
En el CSE, plano medio de la mama derecha, se visualiza una imagen nodular ovalada, isodensa, circunscrita, de 6 mm de diámetro mayor.
Se evidencian calcificaciones puntiformes aisladas en ambas mamas.
No se visualizan calcificaciones sospechosas de malignidad.
Imágenes nodulares con caracteres ganglionares, en ambas regiones pectoaxilares.
No se cuenta con estudios previos para informe comparativo.
IMPRESIÓN DIAGNÓSTICA Y VALORACIÓN:
- Imagen nodular, de naturaleza a determinar, en la mama derecha.
- Calcificaciones con caracteres benignos en ambas mamas.
- BI-RADS ® 0 (según la ACR). Requerirá de estudio complementario.
RECOMENDACIONES:
- Se sugiere correlación con ecografía mamaria para posterior recategorización.